Edad: 56 años
Motivo del estudio: Control
Historia familiar: No
Terapia hormonal: No
FUM: hace 7 años
Hijos: 5

MAMOGRAFÍA DIGITAL BILATERAL CRÁNEO-CAUDAL Y MEDIO LATERAL OBLÍCUAS
NO SE OBSERVAN ALTERACIONES CUTÁNEAS NI DEL MAMELÓN.
LAS MAMAS ESTÁN COMPUESTAS POR TEJIDO ADIPOSO CASI EN SU TOTALIDAD (MAMAS TIPO A).
NO SE OBSERVAN CALCIFICACIONES SOSPECHOSAS.
SE EVIDENCIAN CALCIFICACIONES PUNTIFORMES AISLADAS EN AMBAS MAMAS.
LAS REGIONES PECTOAXILARES ABARCADAS SE PRESENTAN LIBRES.
SIN CAMBIOS SIGNIFICATIVOS CON RESPECTO A MAMOGRAFÍA ANTERIOR REALIZADA EN FECHA 25-09-18.
CONCLUSIÓN:
- CALCIFICACIONES CON CARACTERES BENIGNOS EN AMBAS MAMAS.
- BI-RADS 2 (Según la ACR).
RECOMENDACIONES:
- SE SUGIERE CONTROL MAMOGRÁFICO ANUAL.